Edad: 58 años
Motivo del estudio: Control
Antecedentes familiares: No
Terapia hormonal: No
FUM: hace 8 años
Hijos: 3
MAMOGRAFÍA DIGITALIZADA BILATERAL CRÁNEO-CAUDAL Y MEDIO LATERAL OBLÍCUAS
No se observan alteraciones cutáneas ni del pezón.
Las mamas están compuestas por sectores dispersos de densidad fibroglandular (mamas tipo b).
En ambas mamas impresionan algunas opacidades nodulares ovaladas, isodensas y de márgenes oscurecidos, que miden entre 5 y 8 mm de diámetro mayor, ya visualizadas en mamografía anterior.
No se observan calcificaciones sospechosas.
Se evidencian calcificaciones puntiformes aisladas en ambas mamas.
Imágenes nodulares con caracteres ganglionares en ambas regiones pectoaxilares.
Ambas regiones pectoaxilares prominentes, a expensas de tejido adiposo.
CONCLUSIÓN:
- Opacidades nodulares de naturaleza a determinar en ambas mamas.
- Calcificaciones con caracteres benignos en ambas mamas.
- BI-RADS ® 0 (según la ACR). Requerirá de estudio complementario.
RECOMENDACIONES:
- Se sugiere ecografía mamaria para posterior recategorización.